Edad: 47 años
Motivo: Primer control mamográfico
Antecedentes familiares: No
Tratamiento hormonal: No
FUM: este mes
Número de hijos: 2

MAMOGRAFÍA DIGITALIZADA BILATERAL CRÁNEO-CAUDAL Y MEDIO LATERAL OBLÍCUAS
No se observan alteraciones cutáneas ni del pezón.
Las mamas se presentan heterogéneamente densas que podría ocultar algunos nódulos pequeños (ACR tipo c).
Se evidencian calcificaciones puntiformes aisladas en ambas mamas.
No se visualizan calcificaciones sospechosas de malignidad.
Imágenes nodulares visualizados parcialmente, con caracteres ganglionares, en ambas regiones pectoaxilares.
No se cuenta con estudios previos para informe comparativo.
CONCLUSIÓN Y VALORACIÓN:
- Mamas con áreas densas.
- Calcificaciones con caracteres benignos en ambas mamas.
- BI-RADS ® 2 (según la ACR).
RECOMENDACIONES:
- Se sugiere correlación con ecografía mamaria debido al patrón mamográfico.